Edad: 45 años
Motivo: Control
Antecedentes familiares: No
Terapia hormonal: ACO
FUM: este mes
Hijos: 2

MAMOGRAFÍA DIGITALIZADA BILATERAL CRÁNEO-CAUDAL Y MEDIO LATERAL OBLÍCUAS
No se observan alteraciones cutáneas ni del pezón.
Las mamas están compuestas por sectores dispersos de densidad fibroglandular (ACR tipo b).
En el CSE, plano medio de la mama derecha, se visualiza una pequeña opacidad nodular ovalada, isodensa, circunscrita, de 4 mm de diámetro mayor, con caracteres de ganglio linfático intramamario.
No se evidencian calcificaciones sospechosas de malignidad.
Imágenes nodulares con caracteres ganglionares, en ambas regiones pectoaxilares.
No se cuenta con estudios previos para informe comparativo.
CONCLUSIÓN Y VALORACIÓN:
- Imagen nodular con carácter de GLI en la mama derecha.
- BI-RADS ® 2 (según la ACR).
RECOMENDACIONES:
- Se sugiere control anual.